Edad: 49 años
Motivo del estudio: Nódulo palpable em mama derecha
Antecedentes familiares: No
Tratamiento hormonal: No
Número de hijos: 2
MAMOGRAFÍA DIGITALIZADA BILATERAL CRÁNEO-CAUDAL Y MEDIO LATERAL OBLÍCUAS
No se observan alteraciones cutáneas ni del pezón.
Las mamas están compuestas por sectores dispersos de densidad fibroglandular (ACR tipo b).
No se visualizan calcificaciones sospechosas.
Se evidencian calcificaciones vasculares incipientes y puntiformes aisladas en ambas mamas.
Imágenes nodulares con caracteres ganglionares en la región pectoaxilar derecha.
En este estudio no logramos delimitar imagen nodular en mama derecha, descrito en ecografía mamaria.
CONCLUSIÓN:
- Calcificaciones con caracteres benignos en ambas mamas.
Ecografía mamaria realizada en la fecha de hoy informa imagen nodular con caracteres de hamartoma en mama derecha.
- BI-RADS ® 2 (según la ACR).
RECOMENDACIONES:
- Se sugiere controles según criterio del médico tratante.